Edad: 47 años
Motivo: Control
Antecedentes familiares: No
Tratamiento hormonal: ACI
FUM: el mes pasado
Hijos: 2
MAMOGRAFÍA DIGITALIZADA BILATERAL CRÁNEO-CAUDAL Y MEDIO LATERAL OBLÍCUAS
No se observan alteraciones cutáneas ni del pezón.
Las mamas se presentan heterogéneamente densas que podría ocultar algunos nódulos pequeños (ACR tipo c).
En ambas mamas se evidencian algunas opacidades nodulares ovaladas, isodensas y de márgenes oscurecidos, la de mejor delimitación y mayor tamaño se ubica en el CSE, plano medio de la mama izquierda, y mide 17 mm de diámetro mayor.
No se visualizan calcificaciones sospechosas de malignidad.
En ambas regiones pectoaxilares impresiona estroma mamario escaso (paciente con antecedente de cirugía de mama axilar bilateral).
Imágenes nodulares con caracteres ganglionares en ambas regiones pectoaxilares.
No se cuenta con estudios previos para informe comparativo.
CONCLUSIÓN Y VALORACIÓN:
- Mamas con áreas densas.
- Opacidades nodulares de naturaleza a determinar en ambas mamas.
- BI-RADS ® 0 (según la ACR).
RECOMENDACIONES:
- Se sugiere ecografía mamaria para posterior recategorización.